Edad: 59 años
Motivo del estudio: Control
Antecedentes familiares: Madre
Tratamiento hormonal: No
FUM: hace 9 años
Número de hijos: 2

MAMOGRAFÍA DIGITALIZADA BILATERAL CRÁNEO-CAUDAL Y MEDIO LATERAL OBLÍCUAS
No se observan alteraciones cutáneas ni del pezón.
Las mamas están compuestas por sectores dispersos de densidad fibroglandular (ACR tipo b).
Se evidencian calcificaciones vasculares incipientes y puntiformes aisladas en ambas mamas.
No se visualizan calcificaciones sospechosas de malignidad.
Imágenes nodulares con caracteres ganglionares en ambas regiones pectoaxilares.
Regiones pectoaxilares prominentes, a expensas de tejido adiposo.
Sin cambios significativos con respecto a mamografía anterior.
Última ecografía mamaria con la que contamos informa mamas ecográficamente normales.
CONCLUSIÓN Y VALORACIÓN:
- Calcificaciones con caracteres benignos en ambas mamas.
- BI-RADS ® 2 (según la ACR).
RECOMENDACIONES:
- Se sugiere correlación con ecografía mamaria actualizada y control mamográfico anual.